Edad: 54 años
Motivo: Control
Antecedentes familiares: No
Terapia hormonal: No
Última menstruación: hace 14 años
Número de hijos: 3

MAMOGRAFÍA DIGITALIZADA BILATERAL CRÁNEO-CAUDAL Y MEDIO LATERAL OBLÍCUAS
No se observan alteraciones cutáneas ni del pezón.
Las mamas están compuestas por tejido adiposo casi en su totalidad (ACR tipo a).
Se evidencia una calcificación anular aislada en la mama derecha.
No se visualizan calcificaciones sospechosas de malignidad.
Imágenes nodulares con caracteres ganglionares en la región pectoaxilar derecha.
No se cuenta con estudios previos para informe comparativo.
CONCLUSIÓN:
- Calcificación con carácter benigno en la mama derecha.
- BI-RADS ® 2 (según la ACR).
RECOMENDACIONES:
- Se sugiere control mamográfico anual.